EDAD: 42 años
MOTIVO: Control
HISTORIA FAMILIAR: Tía(s)
TRATAMIENTO HORMONAL: No
ÚLTIMA MENSTRUACIÓN: hace más de 1 año
NÚMERO DE HIJOS: 2
MAMOGRAFÍA DIGITALIZADA BILATERAL CRÁNEO-CAUDAL Y MEDIO LATERAL OBLÍCUAS
No se observan alteraciones cutáneas ni del pezón.
Las mamas están compuestas por sectores dispersos de densidad fibroglandular (ACR tipo b).
En la incidencia CC, región externa, plano medio de la mama derecha, impresiona un área de asimetría, la cual se dispersa en la incidencia MLO, por lo que podría corresponder a una superposición estromal, y requerirá de evaluación complementaria.
Se evidencian calcificaciones puntiformes aisladas en ambas mamas.
No se visualizan calcificaciones sospechosas de malignidad.
Imágenes nodulares con caracteres ganglionares en ambas regiones pectoaxilares.
No se cuenta con estudios anteriores para informe comparativo.
CONCLUSIÓN Y VALORACIÓN:
- Área de asimetría en mama derecha.
- Calcificaciones con caracteres benignos en ambas mamas.
- BI-RADS ® 0 (según la ACR).
RECOMENDACIONES:
- Se sugiere correlación con ecografía mamaria para posterior recategorización.